Edad: 70 años
Indicación: Control
Antecedentes familiares: No
Tratamiento hormonal: No
FUM: hace 23 años
Número de hijos: 2
MAMOGRAFÍA DIGITALIZADA BILATERAL CRÁNEO-CAUDAL Y MEDIO LATERAL OBLÍCUAS
No se observan alteraciones cutáneas. Impresiona hundimiento del pezón izquierdo al momento de la compresión.
Las mamas se presentan heterogéneamente densas que podría ocultar algunos nódulos pequeños (ACR tipo c).
Se evidencian calcificaciones vasculares incipientes en ambas mamas.
No se visualizan calcificaciones sospechosas de malignidad.
Las regiones pectoaxilares abarcadas se presentan libres.
No se cuenta con estudios previos para informe comparativo.
IMPRESIÓN DIAGNOSTICA Y VALORACIÓN:
- Mamas con áreas densas.
- Calcificaciones con caracteres benignos en ambas mamas.
- BI-RADS ® 2 (según la ACR).
RECOMENDACIONES:
- Se sugiere correlación con ecografía mamaria debido al patrón mamográfico.